Edad: 49 años
Motivo del estudio: Control
Historia familiar: Hermana(s)
Terapia hormonal: No
Última menstruación: el mes pasado
Número de hijos: 3

MAMOGRAFÍA DIGITAL BILATERAL CRÁNEO-CAUDAL Y MEDIO LATERAL OBLÍCUAS
NO SE OBSERVAN ALTERACIONES CUTÁNEAS NI DEL MAMELÓN.
LAS MAMAS SE PRESENTAN HETEROGÉNEAMENTE DENSAS, LO QUE PODRÍA OCULTAR ALGUNOS NÓDULOS PEQUEÑOS (MAMAS TIPO C).
EN AMBAS MAMAS SE VISUALIZAN ALGUNAS IMÁGENES NODULARES OVALADAS, ISODENSAS, ALGUNAS CIRCUNSCRITAS Y OTRAS DE MÁRGENES OSCURECIDOS, QUE MIDEN ENTRE 5 Y 25 MM DE DIÁMETRO MAYOR.
EN EL CSE, PLANO POSTERIOR DE LA MAMA IZQUIERDA, SE OBSERVA UN ÁREA DE ASIMETRÍA FOCAL, LA CUAL REQUERIRÁ DE EVALUACIÓN COMPLEMENTARIA.
NO SE OBSERVAN CALCIFICACIONES SOSPECHOSAS.
SE EVIDENCIAN CALCIFICACIONES PUNTIFORMES AISLADAS EN AMBAS MAMAS.
IMÁGENES NODULARES CON CARACTERES GANGLIONARES, EN AMBAS REGIONES PECTOAXILARES.
SIN CAMBIOS SIGNIFICATIVOS CON RESPECTO A MAMOGRAFÍAS ANTERIORES REALIZADAS EN EL 2018, 2019 Y 2020 EN ESTE MISMO SERVICIO.
CONCLUSIÓN:
- MAMAS CON ÁREAS DENSAS.
- IMÁGENES NODULARES DE NATURALEZA A DETERMINAR EN AMBAS MAMAS.
- ÁREA DE ASIMETRÍA FOCAL EN MAMA IZQUIERDA.
- CALCIFICACIONES CON CARACTERES BENIGNOS EN AMBAS MAMAS.
- BI-RADS 0 (Según la ACR). Requerirá de estudio complementario.
RECOMENDACIONES:
- SE SUGIERE ECOGRAFÍA MAMARIA PARA POSTERIOR RECATEGORIZACIÓN.